Edad: 35 años
Indicación: Primer control mamográfico
Antecedentes familiares: No
Tratamiento hormonal: No
Última menstruación: el mes pasado
Número de hijos: 1

MAMOGRAFÍA DIGITAL BILATERAL CRÁNEO-CAUDAL Y MEDIO LATERAL OBLÍCUAS
NO SE OBSERVAN ALTERACIONES CUTÁNEAS NI DEL MAMELÓN.
LAS MAMAS SON MUY DENSAS, LO QUE DISMINUYE LA SENSIBILIDAD MAMOGRÁFICA (MAMAS TIPO D).
NO SE OBSERVAN CALCIFICACIONES SOSPECHOSAS.
LAS REGIONES PECTOAXILARES ABARCADAS SE PRESENTAN LIBRES.
CONCLUSIÓN:
- MAMAS DENSAS.
- BI-RADS 1 (Según la ACR).
RECOMENDACIONES:
- SE SUGIERE ECOGRAFÍA MAMARIA DEBIDO AL PATRÓN MAMOGRÁFICO Y CONTROLES SEGÚN CRITERIO DEL MÉDICO TRATANTE.